Edad: 35 años
Indicación: Nódulo en mama izquierda
Historia familiar: No
Tratamiento hormonal: No
Última menstruación: el mes pasado
Número de hijos: 3
MAMOGRAFÍA DIGITALIZADA BILATERAL CRÁNEO-CAUDAL Y MEDIO LATERAL OBLÍCUAS
No se observan alteraciones cutáneas ni del pezón.
Las mamas son muy densas, lo que disminuye la sensibilidad mamográfica (ACR tipo d).
En ambas mamas impresionan áreas de asimetría de aspecto nodular, las cuales requerirán de evaluación complementaria.
No se visualizan calcificaciones sospechosas de malignidad.
Se evidencian calcificaciones redondeadas difusas en ambas mamas.
Imágenes nodulares con caracteres ganglionares en ambas regiones pectoaxilares.
No se cuenta con estudios anteriores para informe comparativo.
CONCLUSIÓN Y VALORACIÓN:
- Mamas densas.
- Asimetrías nodulares en ambas mamas.
- Calcificaciones con caracteres de benignidad en ambas mamas.
- BI-RADS ® 0 (según la ACR).
RECOMENDACIONES:
- Se sugiere correlación con ecografía mamaria para posterior recategorización.